EDAD: 44 años
MOTIVO DEL ESTUDIO: Control
ANTECEDENTES FAMILIARES: No
TRATAMIENTO HORMONAL: No
FUM: este mes
HIJOS: 1
MAMOGRAFÍA DIGITALIZADA BILATERAL CRÁNEO-CAUDAL Y MEDIO LATERAL OBLÍCUAS
No se observan alteraciones cutáneas ni del pezón.
Las mamas están compuestas por sectores dispersos de densidad fibroglandular, observándose mayor confluencia estromal en ambos cuadrantes superoexternos (ACR tipo b).
No se visualizan calcificaciones sospechosas.
Se evidencian calcificaciones puntiformes aisladas en ambas mamas.
Imágenes nodulares con caracteres ganglionares en ambas regiones pectoaxilares.
CONCLUSIÓN:
- Calcificaciones con caracteres benignos en ambas mamas.
- BI-RADS ® 2 (según la ACR).
RECOMENDACIONES:
- Se sugiere correlación con ecografía mamaria y control mamográfico anual.